Edad: 67 años
Indicación: Mastectomía derecha por Cancer – Control
Antecedentes familiares: No
Terapia hormonal: No
FUM: hace 29 años
Hijos: 3

MAMOGRAFÍA DIGITALIZADA IZQUIERDA CRÁNEO-CAUDAL, MEDIO LATERAL OBLÍCUA Y LATERAL ESTRICTA
LA MAMA SE PRESENTA HETEROGÉNEAMENTE DENSA, LO QUE PODRÍA OCULTAR ALGUNOS NÓDULOS PEQUEÑOS (MAMA TIPO C).
NO SE OBSERVAN CALCIFICACIONES SOSPECHOSAS.
SE VISUALIZAN CALCIFICACIONES VASCULARES INCIPIENTES.
IMÁGENES NODULARES CON CARACTERES GANGLIONARES EN LA REGIÓN PECTOAXILAR.
CONCLUSIÓN:
- MAMA CON ÁREAS DENSAS.
- CALCIFICACIONES CON CARACTERES BENIGNOS.
- BI-RADS 2 (Según la ACR).
RECOMENDACIONES:
- SUGERIMOS CORRELACIÓN CON ECOGRAFÍA MAMARIA DEBIDO AL PATRÓN MAMOGRÁFICO Y CONTROL MAMOGRÁFICO ANUAL.